Edad: 56 años
Indicación: Control
Historia familiar: No
Terapia hormonal: No
FUM: hace 11 años
Hijos: 1

MAMOGRAFÍA DIGITAL BILATERAL CRÁNEO-CAUDAL Y MEDIO LATERAL OBLÍCUAS
NO SE OBSERVAN ALTERACIONES CUTÁNEAS NI DEL MAMELÓN.
LAS MAMAS ESTÁN COMPUESTAS POR SECTORES DISPERSOS DE DENSIDAD FIBROGLANDULAR (MAMAS TIPO B).
EN EL CSE, PLANO POSTERIOR DE LA MAMA DERECHA, SE VISUALIZAN AL MENOS TRES IMÁGENES NODULARES OVALADAS, ISODENSAS, CIRCUNSCRITAS, DE 3, 4 Y 5 MM DE DIÁMETRO MAYOR, CON CARACTERES DE GANGLIOS LINFÁTICOS INTRAMAMARIOS.
NO SE OBSERVAN CALCIFICACIONES SOSPECHOSAS.
SE EVIDENCIAN CALCIFICACIONES PUNTIFORMES AISLADAS EN AMBAS MAMAS Y REDONDEADAS EN LA MAMA DERECHA.
IMÁGENES NODULARES CON CARACTERES GANGLIONARES EN AMBAS REGIONES PECTOAXILARES.
SIN CAMBIOS SIGNIFICATIVOS CON RESPECTO A MAMOGRAFÍAS ANTERIORES REALIZADAS EN EL 2018, 2019 Y 2021 EN ESTE MISMO SERVICIO.
CONCLUSIÓN:
- IMÁGENES NODULARES CON CARACTERES DE GLI EN MAMA DERECHA.
- CALCIFICACIONES CON CARACTERES BENIGNOS EN AMBAS MAMAS.
- BI-RADS 2 (Según la ACR).
RECOMENDACIONES:
- SE SUGIERE CONTROL MAMOGRÁFICO ANUAL.